EDAD: 67 años
MOTIVO DEL ESTUDIO: Control
ANTECEDENTES FAMILIARES: No
TRATAMIENTO HORMONAL: No
ÚLTIMA MENSTRUACIÓN: hace 20 años
NÚMERO DE HIJOS: 2
MAMOGRAFÍA DIGITALIZADA BILATERAL CRÁNEO-CAUDAL Y MEDIO LATERAL OBLÍCUAS
No se observan alteraciones cutáneas ni del pezón.
Las mamas están compuestas por sectores dispersos de densidad fibroglandular (ACR tipo b).
En el CSE, plano posterior de la mama derecha, se observa una pequeña imagen nodular ovalada, isodensa, circunscrita, de 4 mm de diámetro mayor, con caracteres de ganglio linfático intramamario.
Se evidencian calcificaciones vasculares incipientes y puntiformes aisladas en ambas mamas.
No se visualizan calcificaciones sospechosas de malignidad.
Imágenes nodulares con caracteres ganglionares, en ambas regiones pectoaxilares.
No se cuenta con estudios anteriores para informe comparativo.
CONCLUSIÓN Y VALORACIÓN:
- Imagen nodular con carácter de GLI en la mama derecha.
- Calcificaciones con caracteres benignos en ambas mamas.
- BI-RADS ® 2 (según la ACR).
RECOMENDACIONES:
- Se sugiere control anual.